Edad: 48 años
Motivo: Control
Antecedentes familiares: No
Tratamiento hormonal: No
FUM: hace 2 años
Hijos: 2

MAMOGRAFÍA DIGITALIZADA BILATERAL CRÁNEO-CAUDAL Y MEDIO LATERAL OBLÍCUAS
No se observan alteraciones cutáneas ni del pezón.
Las mamas están compuestas por sectores dispersos de densidad fibroglandular, observándose mayor confluencia estromal en ambas regiones retroareolares (ACR tipo b).
En la incidencia CC, región externa, plano medio de la mama derecha, impresiona un área de asimetría, la cual podría corresponder a una superposición estromal y requerirá de evaluación complementaria.
Se evidencian calcificaciones redondeadas aisladas en ambas mamas.
No se visualizan calcificaciones sospechosas de malignidad.
Imágenes nodulares con caracteres ganglionares en ambas regiones pectoaxilares, el del lado izquierdo parcialmente visualizado.
No se cuenta con estudios anteriores para informe comparativo.
CONCLUSIÓN Y VALORACIÓN:
- Área de asimetría en mama derecha.
- Calcificaciones con caracteres benignos en ambas mamas.
- BI-RADS ® 0 (según la ACR).
RECOMENDACIONES:
- Se sugiere ecografía mamaria para posterior recategorización.